EDAD: 56 años
MOTIVO: Control
HISTORIA FAMILIAR: Hermana(s)
TERAPIA HORMONAL: No
FUM: hace 4 años
NÚMERO DE HIJOS: 3
MAMOGRAFÍA DIGITAL BILATERAL CRÁNEO-CAUDAL Y MEDIO LATERAL OBLÍCUAS
NO SE OBSERVAN ALTERACIONES CUTÁNEAS. IMPRESIONA PEZÓN UMBILICADO BILATERAL.
LAS MAMAS ESTÁN COMPUESTAS POR SECTORES DISPERSOS DE DENSIDAD FIBROGLANDULAR, OBSERVÁNDOSE MAYOR CONFLUENCIA ESTROMAL EN AMBAS REGIONES RETROAREOLARES (TIPO B).
EN LA MAMA DERECHA SE VISUALIZAN DOS PEQUEÑAS IMÁGENES NODULARES REDONDEADAS, ISODENSAS, CIRCUNSCRITAS, DE 3 MM DE DIÁMETRO CADA UNA, UBICADAS UNA EN LA INCIDENCIA MLO, REGIÓN SUPERIOR PLANO POSTERIOR, Y LA OTRA EN LA INCIDENCIA CC, REGIÓN INTERNA, PLANO MEDIO, CON CARACTERES DE GANGLIOS LINFÁTICOS INTRAMAMARIOS.
NO SE OBSERVAN CALCIFICACIONES SOSPECHOSAS.
SE EVIDENCIAN CALCIFICACIONES PUNTIFORMES AISLADAS EN AMBAS MAMAS.
IMÁGENES NODULARES CON CARACTERES GANGLIONARES EN AMBAS REGIONES PECTOAXILARES.
CONCLUSIÓN:
- IMÁGENES NODULARES CON CARACTERES DE GLI EN MAMA DERECHA.
- CALCIFICACIONES CON CARACTERES BENIGNOS EN AMBAS MAMAS.
- BI-RADS 2 (Según la ACR).
RECOMENDACIONES:
- SE SUGIERE CORRELACIÓN CON ECOGRAFÍA MAMARIA Y CONTROL ANUAL.